Edad: 53 años
Indicación: Control
Antecedentes familiares: No
Tratamiento hormonal: No
FUM: el mes pasado
Número de hijos: 1

MAMOGRAFÍA DIGITAL BILATERAL CRÁNEO-CAUDAL Y MEDIO LATERAL OBLÍCUAS
NO SE OBSERVAN ALTERACIONES CUTÁNEAS NI DEL MAMELÓN.
LAS MAMAS ESTÁN COMPUESTAS POR SECTORES DISPERSOS DE DENSIDAD FIBROGLANDULAR (MAMAS TIPO B).
NO SE OBSERVAN CALCIFICACIONES SOSPECHOSAS.
SE VISUALIZA UNA CALCIFICACIÓN ANULAR AISLADA EN LA MAMA IZQUIERDA.
IMÁGENES NODULARES CON CARACTERES GANGLIONARES EN AMBAS REGIONES PECTOAXILARES.
SIN CAMBIOS SIGNIFICATIVOS CON RESPECTO A MAMOGRAFÍAS ANTERIORES REALIZADAS EN EL 2018 Y 2020 EN ESTE MISMO SERVICIO.
CONCLUSIÓN:
- CALCIFICACIÓN CON CARÁCTER BENIGNO EN LA MAMA IZQUIERDA.
- BI-RADS 2 (Según la ACR).
RECOMENDACIONES:
- SE SUGIERE CONTROL MAMOGRÁFICO ANUAL.